Edad: 59 años
Indicación: Control
Historia familiar: Tía(s)
Terapia hormonal: No
FUM: hace 7 años
Número de hijos: 4

MAMOGRAFÍA DIGITAL BILATERAL CRÁNEO-CAUDAL Y MEDIO LATERAL OBLÍCUAS
NO SE OBSERVAN ALTERACIONES CUTÁNEAS NI DEL MAMELÓN.
LAS MAMAS ESTÁN COMPUESTAS POR TEJIDO ADIPOSO CASI EN SU TOTALIDAD (MAMAS TIPO A).
NO SE OBSERVAN CALCIFICACIONES SOSPECHOSAS.
SE EVIDENCIAN CALCIFICACIONES VASCULARES INCIPIENTES EN AMBAS MAMAS.
IMÁGENES NODULARES VISUALIZADAS PARCIALMENTE, CON CARACTERES GANGLIONARES, EN AMBAS REGIONES PECTOAXILARES.
CONCLUSIÓN:
- CALCIFICACIONES CON CARACTERES BENIGNOS EN AMBAS MAMAS.
- BI-RADS 2 (Según la ACR).
RECOMENDACIONES:
- SE SUGIERE CONTROL ANUAL.